Edad: 47 años
Indicación: Cirugía de mama axilar izquierda - Primer control mamográfico
Historia familiar: No
Terapia hormonal: No
FUM: este mes
Número de hijos: 2

MAMOGRAFÍA DIGITAL BILATERAL CRÁNEO-CAUDAL Y MEDIO LATERAL OBLÍCUAS
NO SE OBSERVAN ALTERACIONES CUTÁNEAS NI DEL MAMELÓN.
LAS MAMAS ESTÁN COMPUESTAS POR TEJIDO ADIPOSO CASI EN SU TOTALIDAD (MAMAS TIPO A).
NO SE OBSERVAN CALCIFICACIONES SOSPECHOSAS.
SE EVIDENCIAN CALCIFICACIONES PUNTIFORMES AISLADAS EN AMBAS MAMAS.
EN LA REGIÓN PECTOAXILAR DERECHA IMPRESIONA ESTROMA MAMARIO ESCASO, COMPATIBLE CON MAMA SUPERNUMERARIA TIPO IV (CLASIFICACIÓN DE KAJAVA).
LAS REGIONES PECTOAXILARES ABARCADAS SE PRESENTAN LIBRES.
CONCLUSIÓN:
- CALCIFICACIONES CON CARACTERES BENIGNOS EN AMBAS MAMAS.
- IMAGEN SUGERENTE DE MAMA AXILAR DERECHA.
- BI-RADS 2 (Según la ACR).
RECOMENDACIONES:
- SE SUGIERE CONTROL MAMOGRÁFICO ANUAL.